Edad: 44 años
Motivo: Primer control mamográfico
Antecedentes familiares: No
Tratamiento hormonal: ACO
FUM: este mes
Hijos: 2
MAMOGRAFÍA DIGITALIZADA BILATERAL CRÁNEO-CAUDAL Y MEDIO LATERAL OBLÍCUAS
No se observan alteraciones cutáneas ni del pezón.
Las mamas están compuestas por sectores dispersos de densidad fibroglandular (mamas tipo b).
En el CSE, plano medio de la mama izquierda, se visualiza una imagen nodular redondeada, isodensa, circunscrita, con caracteres de ganglio linfático intramamario.
No se observan calcificaciones sospechosas.
Las regiones pectoaxilares abarcadas se presentan libres.
CONCLUSIÓN:
- Imagen nodular con carácter de GLI en la mama izquierda.
- Bi-rads 2 (según la ACR).
RECOMENDACIONES:
- Se sugiere correlación con ecografía mamaria y control mamográfico anual.